Edad: 46 años
Motivo del estudio: Primer control mamográfico
Antecedentes familiares: No
Terapia hormonal: No
Última menstruación: este mes
Número de hijos: 2
MAMOGRAFÍA DIGITALIZADA BILATERAL CRÁNEO-CAUDAL Y MEDIO LATERAL OBLÍCUAS
NO SE OBSERVAN ALTERACIONES CUTÁNEAS NI DEL MAMELÓN.
LAS MAMAS SON MUY DENSAS, LO QUE DISMINUYE LA SENSIBILIDAD MAMOGRÁFICA (MAMAS TIPO D).
NO SE OBSERVAN CALCIFICACIONES SOSPECHOSAS.
SE VISUALIZAN CALCIFICACIONES PUNTIFORMES AISLADAS EN AMBAS MAMAS.
IMÁGENES NODULARES CON CARACTERES GANGLIONARES EN LA REGIÓN PECTOAXILAR IZQUIERDA.
CONCLUSIÓN:
- MAMAS DENSAS.
- CALCIFICACIONES CON CARACTERES BENIGNOS EN AMBAS MAMAS.
- BI-RADS 2 (Según la ACR).
RECOMENDACIONES:
- SE SUGIERE ECOGRAFÍA MAMARIA DEBIDO AL PATRÓN MAMOGRÁFICO.